Edad: 64 años
Motivo: Control
Antecedentes familiares: No
Terapia hormonal: No
FUM: hace 24 años
Hijos: 3
MAMOGRAFÍA DIGITAL BILATERAL CRÁNEO-CAUDAL Y MEDIO LATERAL OBLÍCUAS
NO SE OBSERVAN ALTERACIONES CUTÁNEAS NI DEL MAMELÓN.
LAS MAMAS ESTÁN COMPUESTAS POR TEJIDO ADIPOSO CASI EN SU TOTALIDAD (MAMAS TIPO A).
NO SE OBSERVAN CALCIFICACIONES SOSPECHOSAS.
IMÁGENES NODULARES CON CARACTERES GANGLIONARES EN AMBAS REGIONES PECTOAXILARES.
SIN CAMBIOS SIGNIFICATIVOS CON RESPECTO A MAMOGRAFÍAS ANTERIORES REALIZADAS EN EL 2019 Y 2020.
CONCLUSIÓN:
- MAMOGRAFÍA DENTRO DE LOS PARÁMETROS NORMALES PARA LA EDAD DE LA PACIENTE.
- BI-RADS 1 (Según la ACR).
RECOMENDACIONES:
- SE SUGIERE CONTROL ANUAL.